EDAD: 52 años
MOTIVO: Control
HISTORIA FAMILIAR: No
TERAPIA HORMONAL: No
ÚLTIMA MENSTRUACIÓN: hace 2 meses
NÚMERO DE HIJOS: 1

MAMOGRAFÍA DIGITALIZADA BILATERAL CRÁNEO-CAUDAL Y MEDIO LATERAL OBLÍCUAS
NO SE OBSERVAN ALTERACIONES CUTÁNEAS NI DEL PEZÓN.
LAS MAMAS ESTÁN COMPUESTAS POR SECTORES DISPERSOS DE DENSIDAD FIBROGLANDULAR (MAMAS TIPO B).
EN EL CSE, PLANO MEDIO DE LA MAMA DERECHA, SE VISUALIZA UNA IMAGEN NODULAR OVALADA, ISODENSA, CIRCUNSCRIPTA, DE 5 MM DE DIÁMETRO MAYOR, CON CARACTERES DE GANGLIO LINFÁTICO INTRAMAMARIO.
NO SE OBSERVAN CALCIFICACIONES SOSPECHOSAS.
IMÁGENES NODULARES CON CARACTERES GAGNLIONARES, EN AMBAS REGIONES PECTOAXILARES.
EN ESTUDIO ACTUAL SE OBSERVA UNA LIGERA DISMINUCIÓN DE LA DENSIDAD MAMARIA EN COMPARACIÓN CON MAMOGRAFÍA ANTERIOR.
CONCLUSIÓN:
- IMAGEN NODULAR CON CARÁCTER DE GLI EN MAMA DERECHA.
- BI-RADS 2 (Según la ACR).
RECOMENDACIONES:
- SE SUGIERE CONTROL MAMOGRÁFICO ANUAL.